EDAD: 40 años
MOTIVO DEL ESTUDIO: Control
ANTECEDENTES FAMILIARES: No
TRATAMIENTO HORMONAL: No
FUM: el mes pasado
NÚMERO DE HIJOS: 2
MAMOGRAFÍA DIGITALIZADA BILATERAL CRÁNEO-CAUDAL Y MEDIO LATERAL OBLÍCUAS
No se observan alteraciones cutáneas ni del pezón.
Las mamas se presentan heterogéneamente densas que podría ocultar algunos nódulos pequeños (ACR tipo c).
En la incidencia MLO, región superior, plano posterior de la mama izquierda, se observa una pequeña imagen nodular ovalada, isodensa, circunscrita, de 3 mm de diámetro mayor, con caracteres de ganglio linfático intramamario.
Se evidencian calcificaciones puntiformes aisladas en ambas mamas.
No se visualizan calcificaciones sospechosas de malignidad.
Imágenes nodulares con caracteres ganglionares, en la región pectoaxilar derecha.
No se cuenta con estudios previos para informe comparativo.
IMPRESIÓN DIAGNOSTICA Y VALORACIÓN:
- Mamas con áreas densas.
- Imagen nodular con carácter de GLI en la mama izquierda.
- Calcificaciones con caracteres benignos en ambas mamas.
- BI-RADS ® 2 (según la ACR).
RECOMENDACIONES:
- Se sugiere correlación con ecografía mamaria debido al patrón mamográfico.